Edad: 44 años
Indicación: Primer control mamográfico
Antecedentes familiares: No
Terapia hormonal: No
Última menstruación: el mes pasado
Número de hijos: 2

MAMOGRAFÍA DIGITALIZADA BILATERAL CRÁNEO-CAUDAL Y MEDIO LATERAL OBLÍCUAS
NO SE OBSERVAN ALTERACIONES CUTÁNEAS NI DEL PEZÓN.
LAS MAMAS ESTÁN COMPUESTAS POR SECTORES DISPERSOS DE DENSIDAD FIBROGLANDULAR (MAMAS TIPO B).
NO SE OBSERVAN CALCIFICACIONES SOSPECHOSAS.
SE VISUALIZAN CALCIFICACIONES PUNTIFORMES AISLADAS EN AMBAS MAMAS.
IMÁGENES NODULARES CON CARACTERES GANGLIONARES EN AMBAS REGIONES PECTOAXILARES, ALGUNOS PARCIALMENTE VISUALIZADOS.
CONCLUSIÓN:
- CALCIFICACIONES CON CARACTERES BENIGOS EN AMBAS MAMAS.
- BI-RADS 2 (Según la ACR).
RECOMENDACIONES:
- SE SUGIERE CONTROL MAMOGRÁFICO ANUAL.